Edad: 38 años
Motivo: Mamas con prótesis
Historia familiar: Madre
Tratamiento hormonal: No
FUM: este mes
Número de hijos: 2
MAMOGRAFÍA DIGITALIZADA BILATERAL CRÁNEO-CAUDAL Y MEDIO LATERAL OBLÍCUAS
Las mamas son heterogéneamente densas, que podrían ocultar algunos nódulos pequeños (mamas tipo c).
Los implantes se presentan íntegros, sin deformaciones ni desplazamientos
No se evidencian calcificaciones sospechosas.
Se visualizan calcificaciones redondeadas aisladas en ambas mamas.
Las regiones pectoaxilares abarcadas se presentan libres.
CONCLUSIÓN:
-   Mamas con prótesis.
-   Mamas con áreas densas.
-   Calcificaciones con caracteres benignos en ambas mamas.
-   Bi-rads 2 (según la ACR).
RECOMENDACIONES:
- Sugerimos correlación con ecografía mamaria.